Edad: 48 años
Motivo: Control mamográfico
Historia familiar: No
Terapia hormonal: No
Última menstruación: este mes
Número de hijos: 1

MAMOGRAFÍA DIGITAL BILATERAL CRÁNEO-CAUDAL Y MEDIO LATERAL OBLÍCUAS
NO SE OBSERVAN ALTERACIONES CUTÁNEAS NI DEL PEZÓN.
LAS MAMAS SON MUY DENSAS, LO QUE DISMINUYE LA SENSIBILIDAD MAMOGRÁFICA (MAMAS TIPO D).
EN AMBAS MAMAS IMPRESIONAN ALGUNAS OPACIDADES NODULARES OVALADAS, ISODENSAS Y DE MÁRGENES OSCURECIDOS, QUE MIDEN ENTRE 6 Y 18 MM DE DIÁMETRO MAYOR, LAS CUALES REQUERIRÁN DE EVALUACIÓN ECOGRÁFICA.
NO SE OBSERVAN CALCIFICACIONES SOSPECHOSAS.
SE EVIDENCIAN CALCIFICACIONES PUNTIFORMES AISLADAS EN AMBAS MAMAS.
IMÁGENES NODULARES CON CARACTERES GANGLIONARES EN LA REGIÓN PECTOAXILAR DERECHA.
SIN CAMBIOS SIGNIFICATIVOS CON RESPECTO A MAMOGRAFÍA ANTERIOR.
CONCLUSIÓN:
-   MAMAS DENSAS.
-   CALCIFICACIONES CON CARACTERES BENIGNOS EN AMBAS MAMAS.
- OPACIDADES NODULARES EN AMBAS MAMAS, LAS CUALES SEGÚN ECOGRAFÍA MAMARIA PREVIA CORRESPONDERÍAN A QUISTES SIMPLES.
-   BI-RADS 2 (Según la ACR).
RECOMENDACIONES:
- SE SUGIERE CONTROL ECOGRÁFICO Y MAMOGRÁFICO ANUAL.